Edad: 49 años
Motivo del estudio: Control
Antecedentes familiares: Tía(s)
Terapia hormonal: T4
Última menstruación: hace 4 meses
Número de hijos: 0
MAMOGRAFÍA DIGITALIZADA BILATERAL CRÁNEO-CAUDAL Y MEDIO LATERAL OBLÍCUAS
No se observan alteraciones cutáneas ni del pezón.
Las mamas se presentan heterogéneamente densas que podría ocultar algunos nódulos pequeños (ACR tipo c).
No se visualizan calcificaciones sospechosas de malignidad.
Imágenes nodulares con caracteres ganglionares en la región pectoaxilar derecha.
Sin cambios significativos con respecto a mamografía anterior.
CONCLUSIÓN Y VALORACIÓN:
- Mamas con áreas densas.
- BI-RADS ® 1 (según la ACR).
RECOMENDACIONES:
- Se sugiere correlación con ecografía mamaria debido al patrón mamográfico y control mamográfico anual.